Edad: 46 años
Indicación: Primer control mamográfico
Historia familiar: No
Tratamiento hormonal: No
FUM: hace 4 años
Número de hijos: 1
MAMOGRAFÍA DIGITALIZADA BILATERAL CRÁNEO-CAUDAL Y MEDIO LATERAL OBLÍCUAS
No se observan alteraciones cutáneas ni del pezón.
Las mamas son muy densas, lo que disminuye la sensibilidad mamográfica (ACR tipo d).
No se observan calcificaciones sospechosas de malignidad.
Imágenes nodulares con caracteres ganglionares, en ambas regiones pectoaxilares.
No se cuenta con estudios previos para informe comparativo.
CONCLUSIÓN:
- Mamas densas.
- BI-RADS ® 1 (según la ACR).
RECOMENDACIONES:
- Se sugiere ecografía mamaria debido al patrón mamográfico.